Edad: 44 años
Motivo del estudio: Control
Historia familiar: No
Tratamiento hormonal: No
FUM: el mes pasado
Número de hijos: 3
MAMOGRAFÍA DIGITALIZADA BILATERAL CRÁNEO-CAUDAL Y MEDIO LATERAL OBLÍCUAS
No se observan alteraciones cutáneas ni del pezón.
Las mamas están compuestas por sectores dispersos de densidad fibroglandular (ACR tipo b).
En ambas mamas impresionan algunas opacidades nodulares, más numerosas del lado izquierdo, ovaladas, isodensas y de márgenes oscurecidos, que miden entre 4 y 8 mm de diámetro mayor, una de ellas, ubicada en el lado izquierdo, ya descrita en mamografía anterior.
Se evidencian calcificaciones puntiformes aisladas en ambas mamas.
No se visualizan calcificaciones sospechosas de malignidad.
Las regiones pectoaxilares abarcadas se presentan libres.
CONCLUSIÓN Y VALORACIÓN:
- Opacidades nodulares de naturaleza a determinar en ambas mamas.
- Calcificaciones con caracteres benignos en ambas mamas.
- BI-RADS ® 0 (según la ACR). Requerirá de estudio complementario.
RECOMENDACIONES:
- Se sugiere correlación con ecografía mamaria para posterior recategorización.